Edad: 52 años
Motivo: Biopsia ganglionar izquierda - Control
Historia familiar: No
Tratamiento hormonal: T4
Última menstruación: hace 9 años
Número de hijos: 0
MAMOGRAFÍA DIGITAL BILATERAL CRÁNEO-CAUDAL Y MEDIO LATERAL OBLÍCUAS
LAS MAMAS SE PRESENTAN HETEROGÉNEAMENTE DENSAS QUE PODRÍA OCULTAR ALGUNOS NÓDULOS PEQUEÑOS (MAMAS TIPO C).-
NO SE OBSERVAN  CALCIFICACIONES SOSPECHOSAS.-
SE VISUALIZA UNA CALCIFICACIÓN REDONDEADA AISLADA EN LA MAMA IZQUIERDA.-
EN LA REGIÓN PECTOAXILAR IZQUIERDA SE OBSERVA RETRACCIÓN CUTÁNEA, A CORRELACIONAR CON ANTECEDENTE QUIRÚRGICO DE LA PACIENTE.-
IMÁGENES NODULARES CON CARACTERES GANGLIONARES EN AMBAS REGIONES PECTOAXILARES.-
CONCLUSIÓN:
- MAMAS CON ÁREAS DENSAS.-
- CALCIFICACIÓN CON CARÁCTER BENIGNO EN MAMA IZQUIERDA.-
- BI-RADS 2 (Según la ACR).-
RECOMENDACIONES:
- SE SUGIERE CORRELACIÓN CON ECOGRAFÍA MAMARIA DEBIDO AL PATRÓN MAMOGRÁFICO Y CON RESULTADO HISTOLÓGICO DE BIOPSIA GANGLIONAR.-